Edad: 61 años
Motivo del estudio: Control
Historia familiar: No
Tratamiento hormonal: No
Última menstruación: hace 8 años
Hijos: 8
MAMOGRAFÍA DIGITALIZADA BILATERAL CRÁNEO-CAUDAL Y MEDIO LATERAL OBLÍCUAS
No se observan alteraciones cutáneas ni del pezón.
Las mamas están compuestas por sectores dispersos de densidad fibroglandular (ACR tipo b).
En el CSE, plano medio de la mama derecha, impresiona un área de asimetría focal, ya visualizada en mamografía anterior y la cual podría corresponder a una superposición estromal.
Se evidencian calcificaciones vasculares en ambas mamas.
No se visualizan calcificaciones sospechosas de malignidad.
Las regiones pectoaxilares abarcadas se presentan libres.
Ecografía mamaria con la que contamos informa mamas ecográficamente normales.
CONCLUSIÓN Y VALORACIÓN:
- Área de asimetría focal en mama derecha, estable y sin traducción ecográfica.
- Calcificaciones con caracteres benignos en ambas mamas.
- BI-RADS ® 2 (según la ACR).
RECOMENDACIONES:
- Se sugiere control anual.